Edad: 48 años
Motivo: Control
Antecedentes familiares: No
Tratamiento hormonal: No
FUM: hace 13 años
Número de hijos: 6
MAMOGRAFÍA DIGITALIZADA BILATERAL CRÁNEO-CAUDAL Y MEDIO LATERAL OBLÍCUAS
NO SE OBSERVAN ALTERACIONES CUTÁNEAS NI DEL PEZÓN.
LAS MAMAS ESTÁN COMPUESTAS POR SECTORES DISPERSOS DE DENSIDAD FIBROGLANDULAR (MAMAS TIPO B).
EN LA REGIÓN RETROAREOLAR DE LA MAMA DERECHA, SE VISUALIZA UNA OPACIDAD NODULAR OVALADA, ISODENSA, CIRCUNSCRITA, DE 5 MM DE DIÁMETRO MAYOR.
NO SE OBSERVAN CALCIFICACIONES SOSPECHOSAS.
IMÁGENES NODULARES CON CARACTERES GANGLIONARES EN AMBAS REGIONES PECTOAXILARES.
CONCLUSIÓN:
- OPACIDAD NODULAR DE NATURALEZA A DETERMINAR EN LA MAMA DERECHA.
- BI-RADS 0 (Según la ACR). Requerirá de estudio complementario.
RECOMENDACIONES:
- SE SUGIERE ECOGRAFÍA MAMARIA PARA POSTERIOR RECATEGORIZACIÓN.